Edad: 47 años
Motivo: Control
Antecedentes familiares: No
Tratamiento hormonal: ACO
FUM: hace 2 meses
Número de hijos: 3

MAMOGRAFÍA DIGITALIZADA BILATERAL CRÁNEO-CAUDAL Y MEDIO LATERAL OBLÍCUAS
No se observan alteraciones cutáneas ni del pezón.
Las mamas se presentan heterogéneamente densas que podría ocultar algunos nódulos pequeños (ACR tipo c).
En la región retroareolar de la mama derecha, impresiona una opacidad nodular ovalada, isodensa y de margen oscurecido, de 6 mm de diámetro mayor, no delimitada en mamografía anterior.
No se visualizan calcificaciones sospechosas de malignidad.
Imágenes nodulares con caracteres ganglionares en ambas regiones pectoaxilares, algunos, sobre todo los del lado derecho, aunque visualizados parcialmente, impresionan aumentados de tamaño y de densidad.
IMPRESIÓN DIAGNÓSTICA Y VALORACIÓN:
- Mamas con áreas densas.
- Opacidad nodular retroareolar derecha, de naturaleza a determinar.
- Adenopatía pectoaxilar derecha.
- BI-RADS ® 0 (según la ACR). Requerirá de estudio complementario.
RECOMENDACIONES:
- Se sugiere correlación con ecografía mamaria y axilar, para posterior recategorización.